Edad: 55 años
Motivo del estudio: Primer control mamográfico
Historia familiar: No
Terapia hormonal: No
Última menstruación: hace 7 años
Número de hijos: 4

MAMOGRAFÍA DIGITALIZADA BILATERAL CRÁNEO-CAUDAL Y MEDIO LATERAL OBLÍCUAS
No se observan alteraciones cutáneas ni del pezón.
Las mamas están compuestas por sectores dispersos de densidad fibroglandular (ACR tipo b).
No se logra apreciar nódulos, asimetrías ni distorsión de la arquitectura parenquimatosa.
No se visualizan calcificaciones sospechosas de malignidad.
Se evidencian calcificaciones vasculares en ambas mamas y una redondeada en la mama izquierda.
Las regiones pectoaxilares abarcadas se presentan libres.
No se cuenta con estudios anteriores para informe comparativo.
IMPRESIÓN DIAGNÓSTICA Y VALORACIÓN:
- Calcificaciones con caracteres benignos en ambas mamas.
- BI-RADS ® 2 (según la ACR).
RECOMENDACIONES:
- Se sugiere correlación con ecografía mamaria y control mamográfico anual.